Edad: 61 años
Motivo: Antecedente de reducción mamaria - Control
Antecedentes familiares: No
Terapia hormonal: No
Última menstruación: hace 13 años
Número de hijos: 0
MAMOGRAFÍA DIGITAL BILATERAL CRÁNEO-CAUDAL Y MEDIO LATERAL OBLÍCUAS
LAS MAMAS ESTÁN COMPUESTAS POR SECTORES DISPERSOS DE DENSIDAD FIBROGLANDULAR (MAMAS TIPO B).
NO SE OBSERVAN CALCIFICACIONES SOSPECHOSAS.
SE VISUALIZAN CALCIFICACIONES PUNTIFORMES AISLADAS EN AMBAS MAMAS.
IMÁGENES NODULARES CON CARACTERES GANGLIONARES DE ASPECTO HABITUAL, EN AMBAS REGIONES PECTOAXILARES.
CONCLUSIÓN:
- CALCIFICACIONES CON CARACTERES BENIGNOS EN AMBAS MAMAS.
- BI-RADS 2 (Según la ACR).
RECOMENDACIONES:
- SE SUGIERE CORRELACIÓN CON ECOGRAFÍA MAMARIA Y CONTROL ANUAL.